Edad: 64 años
Motivo del estudio: Primer control
Antecedentes familiares: No
Tratamiento hormonal: No
Última menstruación: hace 11 años
Número de hijos: 7

MAMOGRAFÍA DIGITAL BILATERAL CRÁNEO-CAUDAL Y MEDIO LATERAL OBLÍCUAS
NO SE OBSERVAN ALTERACIONES CUTÁNEAS NI DEL MAMELÓN.-
LAS MAMAS ESTÁN COMPUESTAS POR TEJIDO ADIPOSO CASI EN SU TOTALIDAD (TIPO A).-
EN AMBAS MAMAS SE VISUALIZAN CUATRO IMÁGENES NODULARES OVALADAS, ISODENSAS, CIRCUNSCRIPTAS, TRES DEL LADO DERECHO Y UNA DEL LADO IZQUIERDO, QUE MIDEN ENTRE 3 Y  6 MM DE DIÁMETRO MAYOR, CON CARACTERES DE GANGLIOS LINFÁTICOS INTRAMAMARIOS.-
NO SE OBSERVAN CALCIFICACIONES SOSPECHOSAS.-
SE EVIDENCIAN CALCIFICACIONES VASCULARES INCIPIENTES Y PUNTIFORMES AISLADAS EN AMBAS MAMAS Y UNA REDONDEADA EN LA MAMA IZQUIERDA.-
LAS REGIONES PECTOAXILARES ABARCADAS SE PRESENTAN LIBRES.-
CONCLUSIÓN:
- IMÁGENES NODULARES CON CARACTERES DE GLI EN AMBAS MAMAS.-
- CALCIFICACIONES CON CARACTERES BENIGNOS EN AMBAS MAMAS.-
- BI-RADS 2 (Según la ACR).-
RECOMENDACIONES:
- SE SUGIERE CORRELACIÓN CON ECOGRAFGÍA MAMARIA Y CONTROL ANUAL.